EDAD: 63 años
INDICACIÓN: Control
HISTORIA FAMILIAR: Madre
TERAPIA HORMONAL: No
ÚLTIMA MENSTRUACIÓN: hace 17 años
NÚMERO DE HIJOS: 2

MAMOGRAFÍA DIGITAL BILATERAL CRÁNEO-CAUDAL Y MEDIO LATERAL OBLÍCUAS
LAS MAMAS ESTÁN COMPUESTAS POR SECTORES DISPERSOS DE DENSIDAD FIBROGLANDULAR (MAMAS TIPO B).
EN AMBAS MAMAS IMPRESIONAN ALGUNAS IMÁGENES NODULARES OVALADAS, ISODENSAS Y DE MÁRGENES OSCURECIDOS, LA DE MEJOR DELIMITACIÓN SE UBICA EN EL CSE, PLANO POSTERIOR DE LA MAMA DERECHA Y MIDE 6 MM DE DIÁMETRO MAYOR.
EN LA REGIÓN PERIAREOLAR DERECHA, Y CON PROYECCIÓN PERIFÉRICA, SE VISUALIZA UNA IMAGEN NODULAR, LA CUAL SEGÚN LA ECTOSCOPÍA CORRESPONDERÍA A NEVUS CUTÁNEO.
NO SE OBSERVAN CALCIFICACIONES SOSPECHOSAS.
SE EVIDENCIAN CALCIFICACIONES PUNTIFORMES AISLADAS EN AMBAS MAMAS.
IMÁGENES NODULARES CON CARACTERES GANGLIONARES EN AMBAS REGIONES PECTOAXILARES.
SIN CAMBIOS SIGNIFICATIVOS CON RESPECTO A MAMOGRAFÍA ANTERIOR REALIZADA EN FECHA 02-11-20 EN ESTE MISMO SERVICIO.
CONCLUSIÓN:
- IMÁGENES NODULARES DE NATURALEZA A DETERMINAR EN AMBAS MAMAS.
- CALCIFICACIONES CON CARACTERES BENIGNOS EN AMBAS MAMAS.
- BI-RADS 0 (Según la ACR). Requerirá de estudio complementario.
RECOMENDACIONES:
- SE SUGIERE ECOGRAFÍA MAMARIA PARA POSTERIOR RECATEGORIZACIÓN.